EDAD: 46 años
MOTIVO DEL ESTUDIO: Control
ANTECEDENTES FAMILIARES: No
TRATAMIENTO HORMONAL: T4
ÚLTIMA MENSTRUACIÓN: el mes pasado
HIJOS: 2
MAMOGRAFÍA DIGITALIZADA BILATERAL CRÁNEO-CAUDAL Y MEDIO LATERAL OBLÍCUAS
No se observan alteraciones cutáneas ni del pezón.
Las mamas están compuestas por sectores dispersos de densidad fibroglandular (ACR tipo b).
Se evidencian calcificaciones puntiformes aisladas en ambas mamas.
No se visualizan calcificaciones sospechosas de malignidad.
Imagen nodular con carácter ganglionar, en la región pectoaxilar izquierda.
En estudio actual impresiona una ligera disminución de la densidad mamaria, en relación a mamografía anterior.
IMPRESIÓN DIAGNÓSTICA Y VALORACIÓN:
- Calcificaciones con caracteres benignos en ambas mamas.
- BI-RADS ® 2 (según la ACR).
RECOMENDACIONES:
- Se sugiere correlación con ecografía mamaria y control mamográfico anual.